Edad: 75 años
Indicación: Nódulos en ambas mamas – Cirugía de mama derecha
Antecedentes familiares: No
Terapia hormonal: No
FUM: hace 25 años
Hijos: 4
MAMOGRAFÍA DIGITAL BILATERAL CRÁNEO-CAUDAL Y MEDIO LATERAL OBLÍCUAS
NO SE OBSERVAN ALTERACIONES CUTÁNEAS NI DEL MAMELÓN.
LAS MAMAS SE PRESENTAN HETEROGÉNEAMENTE DENSAS QUE PODRÍAN OCULTAR ALGUNOS NÓDULOS PEQUEÑOS (MAMAS TIPO C).
EN LA MAMA DERECHA IMPRESIONAN ALGUNAS OPACIDADES NODULARES OVALADAS, ISODENSAS Y DE MÁRGENES OSCURECIDOS, QUE MIDEN ENTRE 3 Y 6 MM DE DIÁMETRO MAYOR.
NO SE OBSERVAN CALCIFICACIONES SOSPECHOSAS.
SE VISUALIZAN CALCIFICACIONES VASCULARES EN AMBAS MAMAS.
IMÁGENES NODULARES CON CARACTERES GANGLIONARES EN AMBAS REGIONES PECTOAXILARES.
CONCLUSIÓN:
- MAMAS CON ÁREAS DENSAS.
- OPACIDADES NODULARES DE NATURALEZA A DETERMINAR EN MAMA DERECHA.
- CALCIFICACIONES CON CARACTERES BENIGNOS EN AMBAS MAMAS.
- BI-RADS 0 (Según la ACR). Requerirá de imágenes adicionales.
RECOMENDACIONES:
- SE SUGIERE ECOGRAFÍA MAMARIA Y COMPARACIÓN CON ESTUDIOS ANTERIORES PARA POSTERIOR RECATEGORIZACIÓN.